Edad: 40 años
Indicación: Control
Historia familiar: No
Terapia hormonal: Mirena
FUM: el mes pasado
Número de hijos: 2
MAMOGRAFÍA DIGITALIZADA BILATERAL CRÁNEO-CAUDAL Y MEDIO LATERAL OBLÍCUAS
No se observan alteraciones cutáneas ni del pezón.
Las mamas se presentan heterogéneamente densas que podría ocultar algunos nódulos pequeños (ACR tipo c).
En ambas mamas impresionan algunas opacidades nodulares ovaladas, isodensas y de márgenes oscurecidos, las de mejor delimitación se ubican, una en la unión de cuadrantes, plano posterior de la mama derecha, de 7 mm de diámetro, y otra, en la región retroareolar de la mama izquierda, de 8 mm de diámetro mayor.
No se visualizan calcificaciones sospechosas de malignidad.
Imágenes nodulares con caracteres ganglionares, en ambas regiones pectoaxilares.
No se cuenta con estudios previos para informe comparativo.
CONCLUSIÓN Y VALORACIÓN:
- Mamas con áreas densas.
- Opacidades nodulares de naturaleza a determinar en ambas mamas.
- BI-RADS ® 0 (según la ACR). Requerirá de estudio complementario.
RECOMENDACIONES:
- Se sugiere correlación con ecografía mamaria para posterior recategorización.